EDAD: 59 años
INDICACIÓN: Control
ANTECEDENTES FAMILIARES: Abuela(s)
TRATAMIENTO HORMONAL: No
ÚLTIMA MENSTRUACIÓN: hace 11 años
HIJOS: 5
MAMOGRAFÍA DIGITAL BILATERAL CRÁNEO-CAUDAL Y MEDIO LATERAL OBLÍCUAS
NO SE OBSERVAN ALTERACIONES CUTÁNEAS NI DEL MAMELÓN.
LAS MAMAS ESTÁN COMPUESTAS POR SECTORES DISPERSOS DE DENSIDAD FIBROGLANDULAR (TIPO B).
EN EL CSE, PLANO MEDIO DE LA MAMA IZQUIERDA, SE VISUALIZA UNA PEQUEÑA IMAGEN NODULAR REDONDEADA, ISODENSA, CIRCUNSCRITA, DE 3 MM DE DIÁMETRO, CON CARACTERES DE GANGLIO LINFÁTICO INTRAMAMARIO.
NO SE OBSERVAN CALCIFICACIONES SOSPECHOSAS.
LAS REGIONES PECTOAXILARES ABARCADAS SE PRESENTAN LIBRES.
SIN CAMBIOS SIGNIFICATIVOS CON RESPECTO A MAMOGRAFÍA ANTERIOR DE FECHA 08-08-19.
CONCLUSIÓN:
- IMAGEN NODULAR CON CARÁCTER DE GLI EN MAMA IZQUIERDA.
- BI-RADS 2 (Según la ACR).
RECOMENDACIONES:
- SE SUGIERE CONTROLES HABITUALES.